Edad: 51 años
Motivo: Control
Historia familiar: No
Tratamiento hormonal: No
Última menstruación: hace 3 meses
Hijos: 2
MAMOGRAFÍA DIGITALIZADA BILATERAL CRÁNEO-CAUDAL Y MEDIO LATERAL OBLÍCUAS
No se observan alteraciones cutáneas ni del pezón.
Las mamas se presentan heterogéneamente densas que podría ocultar algunos nódulos pequeños (ACR tipo c).
En ambas mamas se observan varias opacidades nodulares, más numerosas y de mayor tamaño en la mama izquierda, ovaladas, isodensas y de márgenes oscurecidos, que miden hasta 28 mm de diámetro mayor, no descritas en mamografía anterior.
Se evidencian calcificaciones vasculares incipientes en ambas mamas y redondeadas y puntiformes difusas en la mama izquierda.
Imágenes nodulares con caracteres ganglionares, en ambas regiones pectoaxilares.
IMPRESIÓN DIAGNÓSTICA Y VALORACIÓN:
- Mamas con áreas densas.
- Opacidades nodulares, de naturaleza a determinar, en ambas mamas.
- Calcificaciones bilaterales.
- BI-RADS ® 0 (según la ACR). Requerirá de estudio complementario.
RECOMENDACIONES:
- Se sugiere correlación con ecografía mamaria para posterior recategorización.